Edad: 47 años
Motivo del estudio: Control
Antecedentes familiares: Tía(s)
Tratamiento hormonal: No
Última menstruación: el mes pasado
Hijos: 4
MAMOGRAFÍA DIGITALIZADA BILATERAL CRÁNEO-CAUDAL Y MEDIO LATERAL OBLÍCUAS
No se observan alteraciones cutáneas ni del pezón.
Las mamas están compuestas por sectores dispersos de densidad fibroglandular, observándose mayor confluencia estromal en ambos cuadrantes superoexternos (ACR tipo b).
Se evidencian calcificaciones puntiformes aisladas en ambas mamas.
No se visualizan calcificaciones sospechosas de malignidad.
Imágenes nodulares con caracteres ganglionares en ambas regiones pectoaxilares.
Regiones pectoaxilares ligeramente prominentes, a expensas de tejido adiposo.
Sin cambios significativos con respecto a mamografía anterior.
CONCLUSIÓN Y VALORACIÓN:
- Calcificaciones con caracteres benignos en ambas mamas.
- BI-RADS ® 2 (según la ACR).
RECOMENDACIONES:
- Se sugiere correlación con ecografía mamaria y control mamográfico anual.